Edad: 41 años
Indicación: Primer control
Antecedentes familiares: Tía(s)
Terapia hormonal: Antic
FUM: En Diciembre de 2019
Número de hijos: 3

MAMOGRAFÍA DIGITAL BILATERAL CRÁNEO-CAUDAL Y MEDIO LATERAL OBLÍCUAS
NO SE OBSERVAN ALTERACIONES CUTÁNEAS NI DEL MAMELÓN.-
LAS MAMAS SE PRESENTAN HETEROGÉNEAMENTE DENSAS QUE PODRÍAN OCULTAR ALGUNOS NÓDULOS PEQUEÑOS (MAMAS TIPO C).-
EN EL CSE, PLANO MEDIO DE LA MAMA IZQUIERDA, SE VISUALIZA UN ÁREA DE ASIMETRÍA FOCAL, SUGERENTE DE ESTUDIO COMPLEMENTARIO.-
NO SE OBSERVAN  CALCIFICACIONES SOSPECHOSAS.-
SE EVIDENCIAN CALCIFICACIONES PUNTIFORMES AISLADAS EN AMBAS MAMAS.-
LAS REGIONES PECTOAXILARES ABARCADAS SE PRESENTAN LIBRES.-
CONCLUSIÓN:
- MAMAS CON ÁREAS DENSAS.-
- ÁREA DE DENSIDAD FOCAL ASIMÉTRICA EN MAMA IZQUIERDA.-
- CALCIFICACIONES CON CARACTERES BENIGNOS EN AMBAS MAMAS.-
- BI-RADS 0 (Según la ACR).-
RECOMENDACIONES:
- SE SUGIERE ECOGRAFÍA MAMARIA PARA POSTERIOR RECATEGORIZACIÓN.-